Edad: 67 años
Motivo del estudio: Control
Historia familiar: No
Terapia hormonal: T4
FUM: hace 25 años
Número de hijos: 8

MAMOGRAFÍA DIGITALIZADA BILATERAL CRÁNEO-CAUDAL Y MEDIO LATERAL OBLÍCUAS
No se observan alteraciones cutáneas. Impresiona pezón umbilicado bilateral.
Las mamas están compuestas por sectores dispersos de densidad fibroglandular (ACR tipo b).
En el CSE, plano posterior de la mama derecha, se observa una imagen nodular redondeada, isodensa, circunscrita, de 5 mm de diámetro, con caracteres de ganglio linfático intramamario.
Se evidencian calcificaciones vasculares incipientes en ambas mamas.
No se visualizan calcificaciones sospechosas de malignidad.
Imágenes nodulares con caracteres ganglionares, en ambas regiones pectoaxilares.
Sin cambios significativos con respecto a mamografías anteriores.
IMPRESIÓN DIAGNÓSTICA Y VALORACIÓN:
- Imagen nodular con carácter de GLI en la mama derecha.
- Calcificaciones con caracteres benignos en ambas mamas.
- BI-RADS ® 2 (según la ACR).
RECOMENDACIONES:
- Se sugiere control anual.